Edad: 49 años
Motivo del estudio: Control
Antecedentes familiares: Prima(s)
Tratamiento hormonal: No
FUM: este mes
Número de hijos: 3
MAMOGRAFÍA DIGITAL BILATERAL CRÁNEO-CAUDAL Y MEDIO LATERAL OBLÍCUAS
NO SE OBSERVAN ALTERACIONES CUTÁNEAS NI DEL MAMELÓN.
LAS MAMAS ESTÁN COMPUESTAS POR SECTORES DISPERSOS DE DENSIDAD FIBROGLANDULAR, OBSERVÁNDOSE MAYOR CONFLUENCIA ESTROMAL EN AMBAS REGIONES RETROAREOLARES (TIPO B).
EN EL CSE, PLANO MEDIO DE LA MAMA DERECHA, SE VISUALIZA UN ÁREA DE ASIMETRÁA FOCAL DE ASPECTO NODULAR, DE 30 MM, LA CUAL SE PRESENTA LIGERAMENTE AUMENTADA DE TAMAÑO EN RELACIÓN A ÚLTIMO ESTUDIO REALIZADO EN FECHA 20-12-18.
SE OBSERVAN CALCIFICACIONES PUNTIFORMES AISLADAS EN AMBAS MAMAS.
IMÁGENES NODULARES CON CARACTERES GANGLIONARES EN AMBAS REGIONES PECTOAXILARES.
CONCLUSIÓN:
- ASIMÉTRÍA EN DESARROLLO EN MAMA DERECHA.-
- CALCIFICACIONES CON CARACTERES BENIGNOS EN AMBAS MAMAS.-
- BI-RADS 4 (Según la ACR).-
RECOMENDACIONES:
- SE SUGIERE ECOGRAFÍA MAMARIA Y ESTUDIO HISTOLÓGICO.-